Edad: 49 años
Indicación: Tu. cerebral y MII
Historia familiar: No
Tratamiento hormonal: No
Última menstruación: hace 9 meses
Número de hijos: 6

MAMOGRAFÍA DIGITALIZADA BILATERAL CRÁNEO-CAUDAL Y MEDIO LATERAL OBLÍCUAS
NO SE OBSERVAN ALTERACIONES CUTÁNEAS NI DEL PEZÓN.
LAS MAMAS SON MUY DENSAS, LO QUE DISMINUYE LA SENSIBILIDAD MAMOGRÁFICA (TIPO D).
EN AMBAS MAMAS SE VISUALIZAN ALGUNAS OPACIDADES NODULARES OVALADAS, ISODENSAS Y DE MÁRGENES OSCURECIDOS, QUE MIDEN ENTRE 5 Y 8 MM DE DIÁMETRO MAYOR.
NO SE OBSERVAN CALCIFICACIONES SOSPECHOSAS.
SE EVIDENCIAN CALCIFICACIONES PUNTIFORMES AISLADAS EN AMBAS MAMAS.
IMÁGENES NODULARES CON CARACTERES GANGLIONARES EN LA REGIÓN PECTOAXILAR IZQUIERDA.
REGIÓN PECTOAXILAR IZQUIERDA LIGERAMENTE PROMINENTE, A EXPENSAS DE TEJIDO ADIPOSO.
SIN CAMBIOS SIGNIFICATIVOS CON RESPECTO A MAMOGRAFÍA ANTERIOR DEL 19-12-19.
CONCLUSIÓN:
- MAMAS DENSAS.
- CALCIFICACIONES CON CARACTERES BENIGNOS EN AMBAS MAMAS.
- OPACIDADES NODULARES EN AMBAS MAMAS, LAS CUALES SEGÚN ECOGRAFÍA MAMARIA REALIZADA EN FECHA 05-03-20 CORRESPONDERÍAN A FORMACIONES QUÍSTICAS. BI-RADS 2 (Según la ACR).
RECOMENDACIONES:
- SE SUGIERE CORRELACIÓN CON ECOGRAFÍA MAMARIA ACTUALIZADA.